Edad: 49 años
Motivo: Control
Antecedentes familiares: No
Terapia hormonal: No
FUM: hace 7 años
Hijos: 2

MAMOGRAFÍA DIGITAL BILATERAL CRÁNEO-CAUDAL Y MEDIO LATERAL OBLÍCUAS
NO SE OBSERVAN ALTERACIONES CUTÁNEAS NI DEL MAMELÓN.
LAS MAMAS ESTÁN COMPUESTAS POR SECTORES DISPERSOS DE DENSIDAD FIBROGLANDULAR (MAMAS TIPO B).
NO SE OBSERVAN CALCIFICACIONES SOSPECHOSAS.
SE EVIDENCIAN CALCIFICACIONES VASCULARES INCIPIENTES EN AMBAS MAMAS Y UNA ANULAR EN LA MAMA DERECHA.
EN AMBAS REGIONES PECTOAXILARES SE VISUALIZA ESTROMA MAMARIO COMPATIBLE CON MAMA SUPERNUMERARIA TIPO IV (CLASIFICACIÓN DE KAJAVA).
IMÁGENES NODULARES CON CARACTERES GANGLIONARES, EN AMBAS REGIONES PECTOAXILARES.
SIN CAMBIOS SIGNIFICATIVOS CON RESPECTO A MAMOGRAFÍA ANTERIOR REALIZADA EL 12-06-18 EN ESTE MISMO SERVICIO.
CONCLUSIÓN:
- CALCIFICACIONES CON CARACTERES BENIGNOS EN AMBAS MAMAS.
- IMAGEN SUGERENTE DE MAMA AXILAR BILATERAL.
- BI-RADS 2 (Según la ACR).
RECOMENDACIONES:
- SE SUGIERE CONTROL MAMOGRÁFICO ANUAL.